Edad: 51 años
Motivo del estudio: Control
Antecedentes familiares: No
Tratamiento hormonal: No
Última menstruación: este mes
Número de hijos: 2
MAMOGRAFÍA DIGITALIZADA BILATERAL CRÁNEO-CAUDAL Y MEDIO LATERAL OBLÍCUAS
No se observan alteraciones cutáneas ni del pezón.
Las mamas están compuestas por sectores dispersos de densidad fibroglandular, observándose mayor confluencia estromal en ambas regiones retroareolares (ACR tipo b).
Se evidencian calcificaciones puntiformes aisladas en ambas mamas.
No se visualizan calcificaciones sospechosas de malignidad.
Imágenes nodulares con caracteres ganglionares, en ambas regiones pectoaxilares.
Sin cambios significativos con respecto a mamografía anterior.
CONCLUSIÓN Y VALORACIÓN:
- Calcificaciones con caracteres benignos en ambas mamas.
- BI-RADS ® 2 (según la ACR).
RECOMENDACIONES:
- Se sugiere correlación con ecografía mamaria y control mamográfico anual.